EDAD: 49 años
MOTIVO: Control
ANTECEDENTES FAMILIARES: Tía(s)
TRATAMIENTO HORMONAL: No
ÚLTIMA MENSTRUACIÓN: este mes
NÚMERO DE HIJOS: 3

MAMOGRAFÍA DIGITALIZADA BILATERAL CRÁNEO-CAUDAL Y MEDIO LATERAL OBLÍCUAS
No se observan alteraciones cutáneas ni del pezón.
Las mamas se presentan heterogéneamente densas que podría ocultar algunos nódulos pequeños (mamas tipo c).
En ambas mamas se visualizan varias imágenes nodulares ovaladas, isodensas y de márgenes oscurecidos, que miden entre 4 y 13 mm de diámetro mayor.
No se observan calcificaciones sospechosas.
Se evidencian calcificaciones puntiformes aisladas en ambas mamas.
Imágenes nodulares con caracteres ganglionares en ambas regiones pectoaxilares, algunos parcialmente visualizados.
CONCLUSIÓN:
- Mamas con áreas densas.
- Imágenes nodulares de naturaleza a determinar en ambas mamas.
- Calcificaciones con caracteres benignos en ambas mamas.
- Bi-rads 0 (según la ACR). Requerirá de estudio complementario.
RECOMENDACIONES:
- Se sugiere ecografía mamaria para posterior recategorización.